Edad: 44 años
Indicación: Control
Antecedentes familiares: No
Tratamiento hormonal: No
Última menstruación: hace más de 1 año
Número de hijos: 2
MAMOGRAFÍA DIGITAL BILATERAL CRÁNEO-CAUDAL Y MEDIO LATERAL OBLÍCUAS
NO SE OBSERVAN ALTERACIONES CUTÁNEAS NI DEL MAMELÓN.
LAS MAMAS ESTÁN COMPUESTAS POR SECTORES DISPERSOS DE DENSIDAD FIBROGLANDULAR (TIPO B).
EN EL CSE, PLANO POSTERIOR DE LA MAMA IZQUIERDA, SE VISUALIZA UNA IMAGEN NODULAR OVALADA, ISODENSA, CIRCUNSCRITA, DE 6 MM DE DIÁMETRO MAYOR, CON CARACTERES DE GANGLIO LINFÁTICO INTRAMAMARIO.
NO SE OBSERVAN CALCIFICACIONES SOSPECHOSAS.
SE EVIDENCIAN CALCIFICACIONES PUNTIFORMES AISLADAS EN AMBAS MAMAS.
IMÁGENES NODULARES CON CARACTERES GANGLIONARES EN AMBAS REGIONES PECTOAXILARES, LA DEL LADO DERECHO PARCIALMENTE VISUALIZADA.
ECOGRAFÍA MAMARIA REALIZADA EN FECHA 20-09-18 INFORMA ESTUDIO SIN HALLAZGOS PATOLOÓGICOS.
CONCLUSIÓN:
- IMAGEN NODULAR CON CARÁCTER DE GLI EN MAMA IZQUIERDA.
- CALCIFICACIONES CON CARACTERES BENIGNOS EN AMBAS MAMAS.
- BI-RADS 2 (Según la ACR).
RECOMENDACIONES:
- SE SUGIERE CORRELACIÓN CON ECOGRAFÍA MAMARIA ACTUALIZADA Y CONTROL MAMOGRÁFICO ANUAL.